EDAD: 50 años
MOTIVO: Mastalgia derecha – Control
HISTORIA FAMILIAR: No
TRATAMIENTO HORMONAL: No
FUM: hace 1 año
HIJOS: 1

MAMOGRAFÍA DIGITALIZADA BILATERAL CRÁNEO-CAUDAL Y MEDIO LATERAL OBLÍCUAS
No se observan alteraciones cutáneas ni del pezón.
Las mamas se presentan heterogéneamente densas que podría ocultar algunos nódulos pequeños (ACR tipo c).
En ambas mamas impresionan algunas áreas de asimetrías, de aspecto nodular, ya delimitadas en mamografía anterior.
No se visualizan calcificaciones sospechosas de malignidad.
Se evidencian calcificaciones puntiformes aisladas en ambas mamas.
Imágenes nodulares con caracteres ganglionares en ambas regiones pectoaxilares.
CONCLUSIÓN Y VALORACIÓN:
- Mamas con áreas densas.
- Asimetrías nodulares en ambas mamas.
- Calificaciones con caracteres benignos en ambas mamas.
- BI-RADS ® 0 (según la ACR).
RECOMENDACIONES:
- Se sugiere ecografía mamaria para posterior recategorización.